EDAD: 56 años
MOTIVO: Control
ANTECEDENTES FAMILIARES: No
TRATAMIENTO HORMONAL: No
ÚLTIMA MENSTRUACIÓN: hace 2 años
NÚMERO DE HIJOS: 3

MAMOGRAFÍA DIGITALIZADA BILATERAL CRÁNEO-CAUDAL Y MEDIO LATERAL OBLÍCUAS
No se observan alteraciones cutáneas ni del pezón.
Las mamas se presentan heterogéneamente densas, que podría ocultar algunos nódulos pequeños (ACR tipo c).
No se visualizan calcificaciones sospechosas de malignidad.
Se evidencian calcificaciones puntiformes aisladas en ambas mamas.
Imágenes nodulares con caracteres ganglionares, en ambas regiones pectoaxilares.
CONCLUSIÓN:
- Mama con áreas densas.
- Calcificaciones con caracteres benignos en ambas mamas.
- BI-RADS ® 2 (según la ACR).
RECOMENDACIONES:
- Se sugiere correlación con ecografía mamaria debido al patrón mamográfico y control mamográfico anual.